Edad: 72 años
Motivo: Cirugía de mama derecha por Cancer
Historia familiar: No
Tratamiento hormonal: No
FUM: hace 22 años
Número de hijos: 1
MAMOGRAFÍA DIGITALIZADA BILATERAL CRÁNEO-CAUDAL Y MEDIO LATERAL OBLÍCUAS
Mama derecha: Estroma mamario compuesto por tejido adiposo en su totalidad, observándose distorsión del mismo, asociado a retracción y engrosamiento cutáneo, a correlacionar con antecedente quirúrgico.
Mama izquierda: Estoma mamario compuesto por sectores dispersos de densidad fibroglandular (ACR tipo b).
Se visualizan calcificaciones vasculares y anulares difusas bilaterales.
Imágenes nodulares con caracteres ganglionares en ambas regiones pectoaxilares.
Sin cambios significativos con respecto a mamografía anterior.
Ecografía mamaria previa informa mamas sin hallazgos patológicos.
CONCLUSIÓN Y VALORACIÓN:
- Distorsión parenquimatosa derecha, en relación a cambios posquirúrgicos.
- Calcificaciones con caracteres benignos en ambas mamas.
- BI-RADS ® 2 (según la ACR).
RECOMENDACIONES:
- Se sugiere control anual.